Edad: 55 años
Indicación: Control
Historia familiar: Madre
Tratamiento hormonal: No
FUM: hace 12 años
Hijos: 2

MAMOGRAFÍA DIGITALIZADA BILATERAL CRÁNEO-CAUDAL Y MEDIO LATERAL OBLÍCUAS
No se observan alteraciones cutáneas ni del pezón.
Las mamas se presentan heterogéneamente densas que podría ocultar algunos nódulos pequeños (ACR tipo c).
En ambas mamas impresionan algunas asimetrías de aspecto nodular, ya visualizadas en mamografía anterior y las cuales requerirán de evaluación complementaria.
Se evidencian calcificaciones vasculares incipientes y puntiformes aisladas en ambas mamas.
Imágenes nodulares con caracteres ganglionares en ambas regiones pectoaxilares.
CONCLUSIÓN:
- Mamas con áreas densas.
- Asimetrías de aspecto nodular en ambas mamas.
- BI-RADS ® 0 (según la ACR).
RECOMENDACIONES:
- Se sugiere ecografía mamaria para posterior recategorización.